EDAD: 77 años
MOTIVO DEL ESTUDIO: Control
HISTORIA FAMILIAR: No
TRATAMIENTO HORMONAL: No
FUM: hace 37 años
NÚMERO DE HIJOS: 3
MAMOGRAFÍA DIGITALIZADA BILATERAL CRÁNEO-CAUDAL Y MEDIO LATERAL OBLÍCUAS
NO SE OBSERVAN ALTERACIONES CUTÁNEAS NI DEL MAMELÓN.
LAS MAMAS ESTÁN COMPUESTAS POR TEJIDO ADIPOSO CASI EN SU TOTALIDAD (MAMAS TIPO A).
NO SE OBSERVAN CALCIFICACIONES SOSPECHOSAS.
SE EVIDENCIAN CALCIFICACIONES VASCULARES Y ANULARES EN AMBAS MAMAS.
IMÁGENES NODULARES CON CARACTERES GANGLIONARES EN AMBAS REGIONES PECTOAXILARES.
OBS: EN LA INCIDENCIAS DEL LADO IZQUIERDO SE EVIDENCIAN MÚLTIPLES IMÁGENES DENSAS LINEALES Y PUNTIFORMES, QUE CORRESPONDERÍAN A DEFECTOS ARTEFACTUALES.
CONCLUSIÓN:
- CALCIFICACIONES CON CARACTERES BENIGNOS EN AMBAS MAMAS.
- BI-RADS 2 (Según la ACR).
RECOMENDACIONES:
- SE SUGIERE CONTROL MAMOGRÁFICO ANUAL.